Edad: 71 años
Motivo del estudio: Control
Antecedentes familiares: No
Tratamiento hormonal: T4
FUM: hace 26 años
Número de hijos: 0
MAMOGRAFÍA DIGITALIZADA BILATERAL CRÁNEO-CAUDAL Y MEDIO LATERAL OBLÍCUAS
No se observan alteraciones cutáneas ni del pezón.
Las mamas se presentan heterogéneamente densas que podría ocultar algunos nódulos pequeños, observándose mayor confluencia estromal en ambos cuadrantes superoexternos (ACR tipo c).
No se visualizan calcificaciones sospechosas de malignidad.
Se evidencian calcificaciones redondeadas aisladas en ambas mamas.
Imágenes nodulares con caracteres ganglionares en la región pectoaxilar izquierda.
No se cuenta con estudios previos para informe comparativo.
CONCLUSIÓN Y VALORACIÓN:
- Mamas con áreas densas.
- Calcificaciones con caracteres benignos en ambas mamas.
- BI-RADS ® 2 (según la ACR).
RECOMENDACIONES:
- Se sugiere correlación con ecografía mamaria debido al patrón mamográfico.